EDAD: 54 años
INDICACIÓN: Control
HISTORIA FAMILIAR: No
TRATAMIENTO HORMONAL: No
ÚLTIMA MENSTRUACIÓN: hace 7 años
NÚMERO DE HIJOS: 4

MAMOGRAFÍA DIGITALIZADA BILATERAL CRÁNEO-CAUDAL Y MEDIO LATERAL OBLÍCUAS
No se observan alteraciones cutáneas ni del pezón.
Las mamas se presentan heterogéneamente densas que podría ocultar algunos nódulos pequeños (mamas tipo c).
En el CII, plano posterior de la mama derecha, se visualiza una imagen nodular ovalada, isodensa, circunscrita, de 6 mm de diámetro mayor, con calcificaciones asociadas.
No se observan calcificaciones sospechosas.
Se evidencian calcificaciones redondeadas aisladas en ambas mamas.
Imagen nodular con carácter ganglionar en la región pectoaxilar izquierda.
CONCLUSIÓN:
- Mamas con áreas densas.
- Imagen compatible con fibroadenoma calcificado en mama derecha.
- Calcificaciones con caracteres benignos en ambas mamas.
- Bi-rads 2 (según la ACR).
RECOMENDACIONES:
- Se sugiere correlación con ecografía mamaria actualizada y control mamográfico anual.